Edad: 48 años
Motivo: Nódulos en ambas mamas por ecografía - Control
Historia familiar: No
Terapia hormonal: No
FUM: este mes
Hijos: 3
MAMOGRAFÍA DIGITAL BILATERAL CRÁNEO-CAUDAL Y MEDIO LATERAL OBLÍCUAS
NO SE OBSERVAN ALTERACIONES CUTÁNEAS NI DEL MAMELÓN.
LAS MAMAS SE PRESENTAN HETEROGÉNEAMENTE DENSAS QUE PODRÍA OCULTAR ALGUNOS NÓDULOS PEQUEÑOS (MAMAS TIPO C).
EN AMBAS MAMAS SE VISUALIZAN ALGUNAS IMÁGENES NODULARES OVALADAS, ISODENSAS Y DE MÁRGENES OSCURECIDOS, LA DE MAYOR TAMAÑO SE UBICA EN EL CSE, PLANO MEDIO DE LA MAMA IZQUIERDA, Y MIDE 15 MM DE DIÁMETRO MAYOR.
NO SE OBSERVAN CALCIFICACIONES SOSPECHOSAS.
IMÁGENES NODULARES CON CARACTERES GANGLIONARES EN AMBAS REGIONES PECTOAXILARES.
CONCLUSIÓN:
- MAMAS CON ÁREAS DENSAS.
- IMÁGENES NODULARES EN AMBAS MAMAS.
ECOGRAFÍA MAMARIA DEL 25-10-19 INFORMA QUISTES SIMPLES EN AMBAS MAMAS Y FORMACIÓN NODULAR SÓLIDA EN MAMA IZQUIERDA.
ECOGRAFÍA MAMARIA DEL 17-09-20 INFORMA QUISTES EN AMBAS MAMAS. BI-RADS 2 (Según la ACR).
RECOMENDACIONES:
- SE SUGIERE CORRELACIÓN CON ECOGRAFÍA MAMARIA ACTUALIZADA Y CONTROLES SEGÚN CRITERIO DEL MÉDICO TRATANTE.